Edad: 58 años
Indicación: Control
Historia familiar: No
Terapia hormonal: No
FUM: hace 8 años
Número de hijos: 3

MAMOGRAFÍA DIGITALIZADA BILATERAL CRÁNEO-CAUDAL Y MEDIO LATERAL OBLÍCUAS
No se observan alteraciones cutáneas ni del pezón.
Las mamas están compuestas por sectores dispersos de densidad fibroglandular (mamas tipo b).
No se observan calcificaciones sospechosas.
Se visualizan calcificaciones puntiformes aisladas en ambas mamas.
Imágenes nodulares con caracteres ganglionares en ambas regiones pectoaxilares.
Sin cambios significativos con respecto a mamografía anterior.
CONCLUSIÓN:
- Calcificaciones con caracteres benignos en ambas mamas.
- Bi-rads 2 (según la ACR).
RECOMENDACIONES:
- Se sugiere control mamográfico anual.